EDAD: 63 años
INDICACIÓN: Control
HISTORIA FAMILIAR: No
TRATAMIENTO HORMONAL: No
ÚLTIMA MENSTRUACIÓN: hace 15 años
HIJOS: 2
MAMOGRAFÍA DIGITALIZADA BILATERAL CRÁNEO-CAUDAL Y MEDIO LATERAL OBLÍCUAS
No se observan alteraciones cutáneas ni del pezón.
Las mamas están compuestas por tejido adiposo casi en su totalidad (tipo a).
No se observan calcificaciones sospechosas.
Se evidencian calcificaciones puntiformes aisladas en ambas mamas y una grosera en la mama izquierda.
Imágenes nodulares con caracteres ganglionares, en ambas regiones pectoaxilares.
Sin cambios significativos con respecto a mamografías anteriores.
CONCLUSIÓN:
- Calcificaciones con caracteres benignos en ambas mamas.
- Bi-rads 2 (según la ACR).
RECOMENDACIONES:
- Se sugiere control mamográfico anual.